Edad: 69 años
Motivo: Cirugía de nódulo de mama izquierda hace 5 meses
Antecedentes familiares: No
Terapia hormonal: No
Última menstruación: hace 21 años
Número de hijos: 4
MAMOGRAFÍA DIGITALIZADA BILATERAL CRÁNEO-CAUDAL Y MEDIO LATERAL OBLÍCUAS
Las mamas están compuestas por tejido adiposo casi en su totalidad (ACR tipo a).
Se evidencian calcificaciones puntiformes aisladas en ambas mamas. No logramos delimitar calcificaciones agrupadas en mama derecha, descritas en incidencias con magnificación anterior.
Las regiones pectoaxilares abarcadas se presentan libres.
Última ecografía mamaria con la que contamos informa quiste complejo y nódulo en mama izquierda (paciente con antecedente de cirugía de mama izquierda, no contamos con resultado histológico).
CONCLUSIÓN Y VALORACIÓN:
- Calcificaciones con caracteres benignos en ambas mamas.
- Nódulos en mama izquierda descritos en última ecografía mamaria, no delimitados por este método.
- BI-RADS ® 2 (según la ACR).
RECOMENDACIONES:
- Se sugiere correlación con ecografía mamaria actualizada y control mamográfico según criterio del médico tratante.